Edad: 43 años
Motivo del estudio: Prótesis mamaria desde hace 10 años
Antecedentes familiares: No
Terapia hormonal: No
FUM: el mes pasado
Número de hijos: 1
MAMOGRAFÍA DIGITALIZADA BILATERAL CRÁNEO-CAUDAL Y MEDIO LATERAL OBLÍCUAS Y TÉCNICA DE EKLUND EN INCIDENCIA CC
Mamas con prótesis de ubicación retropectoral.
Las mamas se presentan heterogéneamente densas, lo que podría ocultar algunos nódulos pequeños (ACR tipo c).
Los implantes se presentan íntegros, sin deformaciones ni desplazamientos.
Se evidencian calcificaciones puntiformes aisladas en ambas mamas.
No se observan calcificaciones sospechosas.
Imágenes nodulares visualizados parcialmente, con caracteres ganglionares, en la región pectoaxilar derecha.
No se cuenta con estudios previos para informe comparativo.
CONCLUSIÓN:
- Mamas con prótesis.
- Mamas con áreas densas.
- Calcificaciones con caracteres benignos en ambas mamas.
- BI-RADS ® 2 (según la ACR).
RECOMENDACIONES:
- Sugerimos complementar el estudio con una ecografía mamaria.